Edad: 41 años
Motivo: Mastalgia derecha – Primer control mamográfico
Historia familiar: Prima(s)
Terapia hormonal: Si
Última menstruación: este mes
Hijos: 3
MAMOGRAFÍA DIGITAL BILATERAL CRÁNEO-CAUDAL Y MEDIO LATERAL OBLÍCUAS
NO SE OBSERVAN ALTERACIONES CUTÁNEAS NI DEL MAMELÓN.
LAS MAMAS SE PRESENTAN HETEROGÉNEAMENTE DENSAS QUE PODRÍA OCULTAR ALGUNOS NÓDULOS PEQUEÑOS (MAMAS TIPO C).
NO SE OBSERVAN CALCIFICACIONES SOSPECHOSAS.
SE VISUALIZAN CALCIFICACIONES PUNTIFORMES AISLADAS EN AMBAS MAMAS.
IMÁGENES NODULARES CON CARACTERES GANGLIONARES EN LA REGIÓN PECTOAXILAR DERECHA, ALGUNAS PARCIALMENTE VISUALIZADAS.
CONCLUSIÓN:
- MAMAS CON ÁREAS DENSAS.
- CALCIFICACIONES CON CARACTERES BENIGNOS EN AMBAS MAMAS.
- BI-RADS 2 (Según la ACR).
RECOMENDACIONES:
- SE SUGIERE CORRELACIÓN CON ECOGRAFÍA MAMARIA DEBIDO AL PATRÓN MAMOGRÁFICO Y CONTROLES SEGÚN CRITERIO DEL MÉDICO TRATANTE.